Edad: 73 años
Motivo: Control
Historia familiar: No
Tratamiento hormonal: No
Última menstruación: hace 24 años
Hijos: 4

MAMOGRAFÍA DIGITALIZADA BILATERAL CRÁNEO-CAUDAL Y MEDIO LATERAL OBLÍCUAS
No se observan alteraciones cutáneas ni del pezón.
Las mamas se presentan heterogéneamente densas que podría ocultar algunos nódulos pequeños (ACR tipo c).
Se evidencian calcificaciones vasculares incipientes, anulares y redondeadas aisladas en ambas mamas.
No se visualizan calcificaciones sospechosas de malignidad.
En la región pectoaxilar izquierda impresiona estroma mamario, compatible con mama supernumeraria Tipo IV (clasificación de Kajava).
Imágenes nodulares con caracteres ganglionares en ambas regiones pectoaxilares.
Sin cambios significativos con respecto a mamografías anteriores.
CONCLUSIÓN Y VALORACIÓN:
- Mamas con áreas densas.
- Calcificaciones con caracteres benignos en ambas mamas.
- Imagen sugerente de mama axilar izquierda.
- BI-RADS ® 2 (según la ACR).
RECOMENDACIONES:
- Se sugiere correlación con ecografía mamaria debido al patrón mamográfico y control mamográfico anual.